Edad: 59 años
Motivo: Control
Historia familiar: Tía(s)
Tratamiento hormonal: No
Última menstruación: hace 4 años
Número de hijos: 3
MAMOGRAFÍA DIGITAL BILATERAL CRÁNEO-CAUDAL Y MEDIO LATERAL OBLÍCUAS
NO SE OBSERVAN ALTERACIONES CUTÁNEAS NI DEL MAMELÓN.-
LAS MAMAS SE PRESENTAN HETEROGÉNEAMENTE DENSAS QUE PODRÍA OCULTAR ALGUNOS NÓDULOS PEQUEÑOS (MAMAS TIPO C).-
NO SE OBSERVAN  CALCIFICACIONES SOSPECHOSAS.-
SE VISUALIZAN CALCIFICACIONES PUNTIFORMES AISLADAS EN AMBAS MAMAS.-
IMÁGENES NODULARES VISUALIZADAS PARCIALMENTE, CON CARACTERES GANGLIONARES, EN LA REGIÓN PECTOAXILAR DERECHA.-
CONCLUSIÓN:
- MAMAS CON ÁREAS DENSAS.-
- CALCIFICACIONES CON CARACTERES BENIGNOS EN AMBAS MAMAS.-
- BI-RADS 2 (Según la ACR).-
RECOMENDACIONES:
- SE SUGIERE CORRELACIÓN CON ECOGRAFÍA MAMARIA DEBIDO AL PATRÓN MAMOGRÁFICO.-